EDAD: 64 años
MOTIVO: Control
HISTORIA FAMILIAR: No
TERAPIA HORMONAL: No
ÚLTIMA MENSTRUACIÓN: hace 14 años
NÚMERO DE HIJOS: 1
MAMOGRAFÍA DIGITALIZADA BILATERAL CRÁNEO-CAUDAL Y MEDIO LATERAL OBLÍCUAS
NO SE OBSERVAN ALTERACIONES CUTÁNEAS NI DEL PEZÓN.
LAS MAMAS SE PRESENTAN HETEROGÉNEAMENTE DENSAS QUE PODRÍAN OCULTAR ALGUNOS NÓDULOS PEQUEÑOS, OBSERVÁNDOSE MAYOR CONFLUENCIA ESTROMAL EN AMBAS REGIONES RETROAREOLARES (MAMAS TIPO C).
NO SE OBSERVAN CALCIFICACIONES SOSPECHOSAS.
SE VISUALIZAN CALCIFICACIONES VASCULARES INCIPIENTES Y PUNTIFORMES AISLADAS EN AMBAS MAMAS.
IMÁGENES NODULARES CON CARACTERES GANGLIONARES EN LA REGIÓN PECTOAXILAR DERECHA.
REGIÓN PECTOAXILAR LIGERAMENTE PROMINENTE A EXPENSAS DE TEJIDO ADIPOSO.
SIN CAMBIOS SIGNIFICATIVOS CON RESPECTO A MAMOGRAFÍAS ANTERIORES REALIZADAS EN EL 2018, 2019 Y 2021 EN ESTE MISMO SERVICIO.
CONCLUSIÓN:
- MAMAS CON ÁREAS DENSAS.
- CALCIFICACIONES CON CARACTERES BENIGNOS EN AMBAS MAMAS.
- BI-RADS 2 (Según la ACR).
RECOMENDACIONES:
- SE SUGIERE CORRELACIÓN CON ECOGRAFÍA MAMARIA DEBIDO AL PATRÓN MAMOGRÁFICO.